EDAD: 64 años
INDICACIÓN: Control
ANTECEDENTES FAMILIARES: No
TERAPIA HORMONAL: No
FUM: hace 14 años
HIJOS: 3

MAMOGRAFÍA DIGITAL BILATERAL CRÁNEO-CAUDAL Y MEDIO LATERAL OBLÍCUAS
NO SE OBSERVAN ALTERACIONES CUTÁNEAS NI DEL MAMELÓN.
LAS MAMAS ESTÁN COMPUESTAS POR TEJIDO ADIPOSO CASI EN SU TOTALIDAD (TIPO A).
EN EL CSE, PLANO ANTERIOR DE LA MAMA DERECHA, IMPRESIONA UNA OPACIDAD NODULAR OVALADA, ISODENSA Y DE MÁRGENES OSCURECIDOS, DE 6 MM DE DIÁMETRO MAYOR, LA CUAL REQUERIRÁ DE EVALUACIÓN ECOGRÁFICA.
NO SE OBSERVAN CALCIFICACIONES SOSPECHOSAS.
IMÁGENES NODULARES CON CARACTERES GANGLIONARES, EN AMBAS REGIONES PECTOAXILARES.
EN ESTUDIO ACTUAL EVIDENCIAMOS UNA OPACIDAD NODULAR EN MAMA DERECHA, NO VISUALIZADA EN MAMOGRAFÍAS ANTERIORES REALIZADAS EN EL 2019 Y 2020 EN ESTE MISMO SERVICIO.
CONCLUSIÓN:
- OPACIDAD NODULAR DE NATURALEZA A DETERMINAR EN MAMA DERECHA.
- BI-RADS 0 (Según la ACR). Requerirá de estudio complementario.
RECOMENDACIONES:
- SE SUGIERE ECOGRAFÍA MAMARIA PARA POSTERIOR RECATEGORIZACIÓN.